Edad: 65 años
Indicación: Control
Historia familiar: No
Tratamiento hormonal: No
Última menstruación: hace 12 años
Número de hijos: 2

MAMOGRAFÍA DIGITALIZADA BILATERAL CRÁNEO-CAUDAL Y MEDIO LATERAL OBLÍCUAS
No se observan alteraciones cutáneas ni del pezón.
Las mamas están compuestas por sectores dispersos de densidad fibroglandular (ACR tipo b).
En ambas mamas se visualizan al menos dos grupos de calcificaciones groseras, asociadas a imágenes nodulares, compatibles con fibroadenomas involutivos calcificados.
Se evidencian calcificaciones redondeadas aisladas en ambas mamas.
Imágenes nodulares con caracteres ganglionares en ambas regiones pectoaxilares.
No se cuenta con estudios anteriores para informe comparativo.
CONCLUSIÓN Y VALORACIÓN:
- Imágenes sugerentes de fibroadenomas calcificados en ambas mamas.
- BI-RADS ® 2 (según la ACR).
RECOMENDACIONES:
- Se sugiere correlación con ecografía mamaria y control mamográfico anual.